Edad: 45 años
Motivo: Control
Historia familiar: No
Terapia hormonal: No
Última menstruación: este mes
Hijos: 3
MAMOGRAFÍA DIGITALIZADA BILATERAL CRÁNEO-CAUDAL Y MEDIO LATERAL OBLÍCUAS
No se observan alteraciones cutáneas ni del pezón.
Las mamas se presentan heterogéneamente densas que podría ocultar algunos nódulos pequeños (ACR tipo c).
No se visualizan calcificaciones sospechosas de malignidad.
Se evidencian calcificaciones vasculares incipientes y puntiformes aisladas en ambas mamas y una calcificación anular en la mama derecha.
Imágenes nodulares con caracteres ganglionares en ambas regiones pectoaxilares.
Sin cambios significativos con respecto a mamografía anterior.
CONCLUSIÓN Y VALORACIÓN:
- Mamas con áreas densas.
- Calcificaciones con caracteres benignos en ambas mamas.
- BI-RADS ® 2 (según la ACR).
RECOMENDACIONES:
- Se sugiere correlación con ecografía mamaria debido al patrón mamográfico.